Edad: 61 años
Motivo del estudio: Control
Historia familiar: No
Tratamiento hormonal: No
Última menstruación: hace 13 años
Número de hijos: 3

MAMOGRAFÍA DIGITALIZADA BILATERAL CRÁNEO-CAUDAL Y MEDIO LATERAL OBLÍCUAS
NO SE OBSERVAN ALTERACIONES CUTÁNEAS NI DEL PEZÓN.
LAS MAMAS ESTÁN COMPUESTAS POR SECTORES DISPERSOS DE DENSIDAD FIBROGLANDULAR (MAMAS TIPO B).
NO SE OBSERVAN CALCIFICACIONES SOSPECHOSAS.
IMÁGENES NODULARES CON CARACTERES GANGLIONARES EN AMBAS REGIONES PECTOAXILARES.
SIN CAMBIOS SIGNIFICATIVOS CON RESPECTO A MAMOGRAFÍA ANTERIOR.
ECOGRAFÍA PREVIA INFORMA MAMAS ECOGRÁFICAMENTE NORMALES.
CONCLUSIÓN:
- MAMOGRAFÍA DENTRO DE LOS PARÁMETROS NORMALES PARA LA EDAD DE LA PACIENTE.
- BI-RADS 1 (Según la ACR).
RECOMENDACIONES:
- SE SUGIERE CONTROL MAMOGRÁFICO ANUAL.